Edad: 80 años
Motivo: Control
Historia familiar: Sobrina
Terapia hormonal: No
Última menstruación: hace 32 años
Número de hijos: 3
MAMOGRAFÍA DIGITAL BILATERAL CRÁNEO-CAUDAL Y MEDIO LATERAL OBLÍCUAS
NO SE OBSERVAN ALTERACIONES CUTÁNEAS NI DEL MAMELÓN.
LAS MAMAS ESTÁN COMPUESTAS POR SECTORES DISPERSOS DE DENSIDAD FIBROGLANDULAR (TIPO B).
EN EL CSE, PLANO MEDIO DE LA MAMA DERECHA, SE VISUALIZA UN ÁREA DE ASIMETRÍA FOCAL, YA VISUALIZADA EN ESTUDIO ANTERIOR Y EN PROBALBLE RELACIÓN A CAMBIOS POS QUIRÚRGICOS.
NO SE OBSERVAN CALCIFICACIONES SOSPECHOSAS.
SE EVIDENCIAN CALCIFICACIONES AISLADAS CON CARACTERES DE BENIGNIDAD EN AMBAS MAMAS.
PEQUEÑAS IMÁGENES NODULARES CON CARACTERES GANGLIONARES EN AMBAS REGIONES PECTOAXILARES.
SIN CAMBIOS SIGNIFICATIVOS CON RESPECTO A MAMOGRAFÍA ANTERIOR DE FECHA 27-09-19.
ECOGRAFÍA MAMARIA DE FECHA 27-09-19 INFORMA ESTUDIO DENTRO DE LOS PARÁMETROS NORMALES.
CONCLUSIÓN:
- ÁREA DE ASIMETRÍA FOCAL EN MAMA DERECHA SIN CAMBIOS.
- CALCIFICACIONES CON CARACTERES BENIGNOS EN AMBAS MAMAS.
- BI-RADS 2 (Según la ACR).
RECOMENDACIONES:
- SE SUGIERE CONTROLES SEGÚN CRITERIO DEL MÉDICO TRATANTE.